EDAD: 60 años
MOTIVO: Control
ANTECEDENTES FAMILIARES: No
TERAPIA HORMONAL: No
ÚLTIMA MENSTRUACIÓN: hace 20 años
HIJOS: 3

MAMOGRAFÍA DIGITALIZADA BILATERAL CRÁNEO-CAUDAL Y MEDIO LATERAL OBLÍCUAS
NO SE OBSERVAN ALTERACIONES CUTÁNEAS NI DEL PEZÓN.
LAS MAMAS ESTÁN COMPUESTAS POR SECTORES DISPERSOS DE DENSIDAD FIBROGLANDULAR (MAMAS TIPO B).
EN LA INCIDENCIA CC, REGIÓN EXTERNA, PLANO MEDIO DE LA MAMA IZQUIERDA, IMPRESIONA UN ÁREA DE ASIMETRÍA, DE ASPECTO NODULAR, LA CUAL REQUERIRÁ DE EVALUACIÓN COMPLEMENTARIA.
NO SE OBSERVAN CALCIFICACIONES SOSPECHOSAS.
SE VISUALIZAN CALCIFICACIONES VASCULARES EN AMBAS MAMAS.
IMÁGENES NODULARES CON CARACTERES GANGLIONARES EN AMBAS REGIONES PECTOAXILARES.
CONCLUSIÓN:
- ÁREA DE ASIMETRÍA EN LA MAMA IZQUIERDA.
- CALCIFICACIONES CON CARACTERES BENIGOS EN AMBAS MAMAS.
- BI-RADS 0 (Según la ACR). Requerirá de estudio complementario.
RECOMENDACIONES:
- SE SUGIERE ECOGRAFÍA MAMARIA PARA POSTERIOR RECATEGORIZACIÓN.